EDAD: 62 años
MOTIVO DEL ESTUDIO: Control
ANTECEDENTES FAMILIARES: No
TRATAMIENTO HORMONAL: No
FUM: hace 13 años
HIJOS: 4

MAMOGRAFÍA DIGITAL BILATERAL CRÁNEO-CAUDAL Y MEDIO LATERAL OBLÍCUAS
No se observan alteraciones cutáneas ni del pezón.
Las mamas se presentan heterogéneamente densas, que podrían ocultar algunos nódulos pequeños (mamas tipo c).
En la región retroareolar de la mama izquierda, se observa una calcificación grosera, en “palomita de maíz”, con caracteres de fibroadenoma involutivo calcificado.
No se observan calcificaciones sospechosas.
Se evidencian calcificaciones redondeadas aisladas en ambas mamas.
Imágenes nodulares con caracteres ganglionares en ambas regiones pectoaxilares.
Sin cambios significativos con respecto a mamografía anterior.
CONCLUSIÓN:
- Mamas con áreas densas.
- Imagen compatible con fibroadenoma calcificado en mama izquierda.
- Calcificaciones con caracteres benignos en ambas mamas.
- Bi-rads 2 (según la ACR).
RECOMENDACIONES:
- Se sugiere correlación con ecografía mamaria debido al patrón mamográfico.